EDAD: 64 años
MOTIVO DEL ESTUDIO: Paciente refiere cirugía de nódulo de mama izquierda hace 13 años
HISTORIA FAMILIAR: No
TRATAMIENTO HORMONAL: No
MAMOGRAFÍA DIGITALIZADA BILATERAL CRÁNEO-CAUDAL Y MEDIO LATERAL OBLÍCUAS
No se observan alteraciones cutáneas ni del pezón.
Las mamas están compuestas por sectores dispersos de densidad fibroglandular, observándose mayor confluencia estromal en ambos cuadrantes superoexternos (ACR tipo b).
Se evidencian calcificaciones vasculares incipientes y redondeadas aisladas en ambas mamas.
No se visualizan calcificaciones sospechosas de malignidad.
Imágenes nodulares con caracteres ganglionares, en ambas regiones pectoaxilares.
No se cuenta con estudios previos para informe comparativo.
CONCLUSIÓN Y VALORACIÓN:
- Calcificaciones con caracteres benignos en ambas mamas.
- BI-RADS ® 2 (según la ACR).
RECOMENDACIONES:
- Se sugiere control anual.